EDAD: 59 años
MOTIVO DEL ESTUDIO: Control
HISTORIA FAMILIAR: No
TRATAMIENTO HORMONAL: No
FUM: hace 10 años
NÚMERO DE HIJOS: 3
MAMOGRAFÍA DIGITAL BILATERAL CRÁNEO-CAUDAL Y MEDIO LATERAL OBLÍCUAS
NO SE OBSERVAN ALTERACIONES CUTÁNEAS NI DEL MAMELÓN.
LAS MAMAS ESTÁN COMPUESTAS POR SECTORES DISPERSOS DE DENSIDAD FIBROGLANDULAR (TIPO B).
NO SE OBSERVAN CALCIFICACIONES SOSPECHOSAS.
SE EVIDENCIAN CALCIFICACIONES PUNTIFORMES AISLADAS EN AMBAS MAMAS.
EN AMBAS REGIONES PECTOAXILARES SE VISUALIZA ESTROMA MAMARIO, COMPATIBLE CON MAMA SUPERNUMERARIA TIPO IV (CLASIFICACIÓN DE KAJAVA).
IMÁGENES NODULARES CON CARACTERES GANGLIONARES EN AMBAS REGIONES PECTOAXILARES.
SIN CAMBIOS SIGNIFICATIVOS CON RESPECTO A MAMOGRAFÍA ANTERIOR REALIZADA EL 22-06-21 EN ESTE MISMO SERVICIO.
CONCLUSIÓN:
- CALCIFICACIONES CON CARACTERES BENIGNOS EN AMBAS MAMAS.
- IMAGEN COMPATIBLE CON MAMA AXILAR BILATERAL.
- BI-RADS 2 (Según la ACR).
RECOMENDACIONES:
- SE SUGIERE CONTROL MAMOGRÁFICO ANUAL.